Edad: 47 años
Motivo del estudio: Paciente refiere cirugía de mama derecha por nódulo
Historia familiar: No
Terapia hormonal: No
Última menstruación: hace 12 años
Hijos: 2

MAMOGRAFÍA DIGITAL BILATERAL CRÁNEO-CAUDAL Y MEDIO LATERAL OBLÍCUAS
Las mamas se presentan heterogéneamente densas que podría ocultar algunos nódulos pequeños (mamas tipo c).
En el CSE de la mama derecha, se observa retracción cutánea con ligera distorsión de la arquitectura parenquimatosa a ese nivel, a correlacionar con antecedente quirúrgico.
En ambas mamas impresionan varias imágenes nodulares ovaladas, isodensas, algunas circunscritas y otras de márgenes oscurecidos, las de mejor delimitación y mayor tamaño se ubican, una en la unión de cuadrantes externos, plano anterior de la mama izquierda, de 9 mm de diámetro mayor y otra en la unión de cuadrantes externos, plano medio de la mama derecha, la cual mide 10 mm de diámetro mayor, ésta última con calcificaciones groseras asociadas y las cuales ya fueron visualizadas en mamografías anteriores.
No se observan calcificaciones sospechosas.
Se evidencian calcificaciones anulares y puntiformes aisladas en ambas mamas.
Imágenes nodulares con caracteres ganglionares en ambas regiones pectoaxilares.
CONCLUSIÓN:
-   Mamas con áreas densas.
- Área de distorsión parenquimatosa en mama derecha, en probable relación a cambios posquirúrgicos.
-  Calcificaciones con caracteres benignos en ambas mamas.
- Imágenes nodulares en ambas mamas, las cuales, según ecografía mamaria previa, corresponderían a dos nódulos sólidos, uno en cada mama, ya conocidos y sin cambios, el del lado derecho ya biopsiado y quistes simples en la mama izquierda.
-  Bi-rads 2 (según la ACR).
RECOMENDACIONES:
- Se sugiere correlación con ecografía mamaria actualizada y control mamográfico anual.